Edad: 47 años
Motivo del estudio: Control
Historia familiar: No
Tratamiento hormonal: No
Última menstruación: el mes pasado
Número de hijos: 2

MAMOGRAFÍA DIGITAL BILATERAL CRÁNEO-CAUDAL Y MEDIO LATERAL OBLÍCUAS
NO SE OBSERVAN ALTERACIONES CUTÁNEAS NI DEL MAMELÓN.-
LAS MAMAS SE PRESENTAN HETEROGÉNEAMENTE DENSAS QUE PODRÍA OCULTAR ALGUNOS NÓDULOS PEQUEÑOS (MAMAS TIPO C).-
EN LA REGIÓN RETROAREOLAR, PLANO ANTERIOR DE LA MAMA DERECHA, SE OBSERVA UN ÁREA DE ASIMETRÍA FOCAL, DE ASPECTO NODULAR DE 7 MM, SUGERENTE DE ESTUDIO COMPLEMENTARIO.-
NO SE OBSERVAN  CALCIFICACIONES SOSPECHOSAS.-
IMÁGENES NODULARES VISUALIZADOS PARCIALMENTE, CON CARACTERES GANGLIONARES, EN AMBAS REGIONES PECTOAXILARES.-
CONCLUSIÓN:
- MAMAS CON ÁREAS DENSAS.-
- ÁREA DE DENSIDAD FOCAL ASIMÉTRICA EN MAMA DERECHA.-
- BI-RADS 0 (Según la ACR). Requerirá de imágenes adicionales.-
RECOMENDACIONES:
- SE SUGIERE ECOGRAFÍA MAMARIA Y COMPARACIÓN CON ESTUDIOS ANTERIORES.-